EDAD: 57 años
MOTIVO: Control
ANTECEDENTES FAMILIARES: Hermana(s)
TRATAMIENTO HORMONAL: No
ÚLTIMA MENSTRUACIÓN: hace 4 años
NÚMERO DE HIJOS: 2

MAMOGRAFÍA DIGITALIZADA BILATERAL CRÁNEO-CAUDAL Y MEDIO LATERAL OBLÍCUAS
No se observan alteraciones cutáneas ni del pezón.
Las mamas están compuestas por sectores dispersos de densidad fibroglandular (ACR tipo b).
En el CSE, plano medio de la mama derecha, se visualiza una imagen nodular ovalada, isodensa, circunscrita, de 6 mm de diámetro mayor. Otra imagen de similares características, se observa en el CII, plano anterior de la mama izquierda, de 11 mm de diámetro mayor.
No se visualizan calcificaciones sospechosas de malignidad.
Se evidencian calcificaciones puntiformes aisladas en ambas mamas.
Imágenes nodulares con caracteres ganglionares en ambas regiones pectoaxilares.
No se cuenta con estudios previos para informe comparativo.
CONCLUSIÓN:
- Imágenes nodulares de naturaleza a determinar en ambas mamas.
- Calcificaciones con caracteres benignos en ambas mamas.
- BI-RADS ® 0 (según la ACR).
RECOMENDACIONES:
- Se sugiere ecografía mamaria para posterior recategorización.